Edad: 46 años
Motivo: Control
Antecedentes familiares: No
Terapia hormonal: No
FUM: este mes
Número de hijos: 1

MAMOGRAFÍA DIGITAL BILATERAL CRÁNEO-CAUDAL Y MEDIO LATERAL OBLÍCUAS
NO SE OBSERVAN ALTERACIONES CUTÁNEAS NI DEL MAMELÓN.
LAS MAMAS ESTÁN COMPUESTAS POR SECTORES DISPERSOS DE DENSIDAD FIBROGLANDULAR (MAMAS TIPO B).
NO SE OBSERVAN CALCIFICACIONES SOSPECHOSAS.
SE VISUALIZAN CALCIFICACIONES PUNTIFORMES AISLADAS EN AMBAS MAMAS Y UNA ANULAR EN LA MAMA IZQUIERDA.
IMÁGENES NODULARES CON CARACTERES GANGLIONARES, EN AMBAS REGIONES PECTOAXILARES.
SIN CAMBIOS SIGNFICATIVOS CON RESPECTO A MAMOGRAFÍA ANTERIOR REALIZADA EL 29-06-20 EN ESTE MISMO SERVICIO.
CONCLUSIÓN:
- CALCIFICACIONES CON CARACTERES BENIGNOS EN AMBAS MAMAS.
- BI-RADS 2 (Según la ACR).
RECOMENDACIONES:
- SE SUGIERE CORRELACIÓN CON ECOGRAFÍA MAMARIA Y CONTROL MAMOGRÁFICO ANUAL.